Edad: 41 años
Motivo del estudio: Primer control mamográfico
Antecedentes familiares: No
Terapia hormonal: No
FUM: este mes
Hijos: 2

MAMOGRAFÍA DIGITALIZADA BILATERAL CRÁNEO-CAUDAL Y MEDIO LATERAL OBLÍCUAS
Las mamas se presentan heterogéneamente densas que podría ocultar algunos nódulos pequeños (ACR tipo c).
En la región retroareolar de la mama izquierda, llama la atención una opacidad nodular ovalada, isodensa y de margen indistinto, de aproximadamente 20 mm de diámetro mayor, asociada a retracción cutánea.
Se visualizan calcificaciones puntiformes aisladas en ambas mamas.
Imagen nodular con carácter ganglionar, en la región pectoaxilar izquierda.
No se cuenta con mamografía previa para informe comparativo.
CONCLUSIÓN Y VALORACIÓN:
- Mamas con áreas densas.
- Opacidad nodular retroareolar izquierda, la cual, según ecografía mamaria con la que contamos, correspondería a formación nodular sólida, sospechosa.
- BI-RADS ® 4 (según la ACR).
RECOMENDACIONES:
- Se sugiere caracterización histológica de la lesión.